Edad: 51 años
Motivo: Control
Historia familiar: No
Tratamiento hormonal: No
FUM: este mes
Número de hijos: 3
MAMOGRAFÍA DIGITALIZADA BILATERAL CRÁNEO-CAUDAL Y MEDIO LATERAL OBLÍCUAS
No se observan alteraciones cutáneas ni del pezón.
Las mamas se presentan heterogéneamente densas que podría ocultar algunos nódulos pequeños (ACR tipo c).
En ambas mamas impresionan algunas opacidades nodulares ovaladas, isodensas y de márgenes oscurecidos, que miden entre 4 y 12 mm de diámetro mayor, ya delimitadas en mamografías anteriores.
Se evidencian calcificaciones puntiformes aisladas en ambas mamas.
No se visualizan calcificaciones sospechosas de malignidad.
Imágenes nodulares con caracteres ganglionares, en ambas regiones pectoaxilares.
IMPRESIÓN DIAGNÓSTICA Y VALORACIÓN:
- Mamas con áreas densas.
- Opacidades nodulares en ambas mamas, las cuales, según última ecografía mamaria con la que contamos, corresponderían a quistes simples dispersos.
- Calcificaciones con caracteres benignos en ambas mamas.
- En confrontación mamográfica y ecográfica, corresponde a BI-RADS ® 2 (según la ACR).
RECOMENDACIONES:
- Se sugiere correlación con ecografía mamaria actualizada y control mamográfico anual.